Edad: 68 años
Indicación: Control
Historia familiar: No
Terapia hormonal: T4
FUM: hace 18 años
Hijos: 3
MAMOGRAFÍA DIGITALIZADA BILATERAL CRÁNEO-CAUDAL Y MEDIO LATERAL OBLÍCUAS
NO SE OBSERVAN ALTERACIONES CUTÁNEAS. SE OBSERVA PEZÓN UMBILICADO BILATERAL.
LAS MAMAS ESTÁN COMPUESTAS POR SECTORES DISPERSOS DE DENSIDAD FIBROGLANDULAR (MAMAS TIPO B).
NO SE OBSERVAN CALCIFICACIONES SOSPECHOSAS.
SE VISUALIZAN CALCIFICACIONES PUNTIFORMES AISLADAS EN AMBAS MAMAS.
IMAGEN NODULAR CON CARÁCTER GANGLIONAR EN LA REGIÓN PECTOAXILAR IZQUIERDA.
SIN CAMBIOS SIGNIFICATIVOS CON RESPECTO A MAMOGRAFÍA ANTERIOR REALIZADA EN FECHA 17-08-18 EN ESTE MISMO SERVICIO.
CONCLUSIÓN:
- CALCIFICACIONES CON CARACTERES BENIGNOS EN AMBAS MAMAS.
- BI-RADS 2 (Según la ACR).
RECOMENDACIONES:
- SE SUGIERE CORRELACIÓN CON ECOGRAFÍA MAMARIA Y CONTROL MAMOGRÁFICO ANUAL.